Edad: 28 años
Indicación: Nódulo en mama derecha
Historia familiar: Madre
Terapia hormonal: No
FUM: este mes
MAMOGRAFÍA DIGITALIZADA BILATERAL CRÁNEO-CAUDAL Y MEDIO LATERAL OBLÍCUAS
No se observan alteraciones cutáneas ni del pezón.
Las mamas se presentan heterogéneamente densas que podría ocultar algunos nódulos pequeños (ACR tipo c).
En ambas mamas impresionan algunas opacidades nodulares ovaladas, isodensas y de márgenes oscurecidos, que miden entre 3 y 7 mm de diámetro mayor.
No se visualizan calcificaciones sospechosas de malignidad.
Se evidencian calcificaciones puntiformes aisladas en ambas mamas y una anular en la mama derecha.
Imágenes nodulares con caracteres ganglionares en ambas regiones pectoaxilares.
CONCLUSIÓN Y VALORACIÓN:
- Mamas con áreas densas.
- Opacidades nodulares en ambas mamas, las cuales, según ecografía mamaria previa, las del lado derecho corresponderían a formaciones quísticas y nódulo hipoecogénico y las del lado izquierdo sin traducción ecográfica.
- Calcificaciones con caracteres benignos en ambas mamas.
- BI-RADS ® 3 (según la ACR).
RECOMENDACIONES:
- Se sugiere control ecográfico semestral y control mamográfico según criterio del médico tratante.